EDAD: 39 años
MOTIVO DEL ESTUDIO: Primer control mamográfico
ANTECEDENTES FAMILIARES: No
TRATAMIENTO HORMONAL: No
ÚLTIMA MENSTRUACIÓN: el mes pasado
HIJOS: 1
MAMOGRAFÍA DIGITALIZADA BILATERAL CRÁNEO-CAUDAL Y MEDIO LATERAL OBLÍCUAS
NO SE OBSERVAN ALTERACIONES CUTÁNEAS NI DEL PEZÓN.
LAS MAMAS SE PRESENTAN HETEROGÉNEAMENTE DENSAS QUE PODRÍA OCULTAR ALGUNOS NÓDULOS PEQUEÑOS (MAMAS TIPO C).
NO SE OBSERVAN CALCIFICACIONES SOSPECHOSAS.
EN LA REGIÓN PECTOAXILAR IZQUIERDA, IMPRESIONA ESTROMA MAMARIO ESCASO, COMPATIBLE CON MAMA SUPERNUMERARIA TIPO IV (CLASIFICACIÓN DE KAJAVA).
IMÁGENES NODULARES VISUALIZADOS PARCIALMENTE, CON CARACTERES GANGLIONARES, EN AMBAS REGIONES PECTOAXILARES.
CONCLUSIÓN:
- MAMAS CON ÁREAS DENSAS.
- IMAGEN SUGERENTE DE MAMA AXILAR IZQUIERDA.
- BI-RADS 1 (Según la ACR).
RECOMENDACIONES:
- SE SUGIERE CORRELACIÓN CON ECOGRAFÍA MAMARIA DEBIDO AL PATRÓN MAMOGRÁFICO.